EDAD: 44 años
MOTIVO DEL ESTUDIO: Control
ANTECEDENTES FAMILIARES: No
TRATAMIENTO HORMONAL: No
FUM: hace más de 1 año
HIJOS: 3

MAMOGRAFÍA DIGITAL BILATERAL CRÁNEO-CAUDAL Y MEDIO LATERAL OBLÍCUAS
NO SE OBSERVAN ALTERACIONES CUTÁNEAS NI DEL MAMELÓN.
LAS MAMAS SE PRESENTAN HETEROGÉNEAMENTE DENSAS QUE PODRÍA OCULTAR ALGUNOS NÓDULOS PEQUEÑOS, OBSERVÁNDOSE MAYOR CONFLUENCIA ESTROMAL EN AMBAS REGIONES RETROAREOLARES (MAMAS TIPO C).
NO SE OBSERVAN CALCIFICACIONES SOSPECHOSAS.
IMÁGENES NODULARES CON CARACTERES GANGLIONARES EN AMBAS REGIONES PECTOAXILARES, ALGUNAS PARCIALMENTE VISUALIZADAS.
CONCLUSIÓN:
- MAMAS CON ÁREAS DENSAS.
- BI-RADS 1 (Según la ACR).
RECOMENDACIONES:
- SE SUGIERE CORRELACIÓN CON ECOGRAFÍA MAMARIA DEBIDO AL PATRÓN MAMOGRÁFICO.